Edad: 44 años
Motivo del estudio: Primer control mamográfico
Historia familiar: Madre
Terapia hormonal: No
Última menstruación: este mes

MAMOGRAFÍA DIGITALIZADA BILATERAL CRÁNEO-CAUDAL Y MEDIO LATERAL OBLÍCUAS
NO SE OBSERVAN ALTERACIONES CUTÁNEAS NI DEL PEZÓN.
LAS MAMAS SE PRESENTAN HETEROGÉNEAMENTE DENSAS QUE PODRÍA OCULTAR ALGUNOS NÓDULOS PEQUEÑOS (MAMAS TIPO C).
EN LA REGIÓN RETROAREOLAR DE LA MAMA DERECHA, SE VISUALIZA UNA IMAGEN NODULAR OVALADA, ISODENSA, CIRCUNSCRITA, DE 7 MM DE DIÁMETRO MAYOR.
EN LA INCIDENCIA CC, REGIÓN INTERNA, PLANO MEDIO, TAMBIÉN DE LA MAMA DERECHA, IMPRESIONA UN ÁREA DE ASIMETRÍA DE ASPECTO NODULAR, DE APROXIMADAMENTE 16 MM DE DIÁMETRO, LA CUAL REQUERIRÁ DE EVALUACIÓN COMPLEMENTARIA.
NO SE OBSERVAN CALCIFICACIONES SOSPECHOSAS.
SE EVIDENCIAN CALCIFICACIONES REDONDEADAS AISLADAS EN AMBAS MAMAS.
IMÁGENES NODULARES CON CARACTERES GANGLIONARES EN AMBAS REGIONES PECTOAXILARES, LA DEL LADO IZQUIERDO PARCIALMENTE VISUALIZADO.
CONCLUSIÓN:
- MAMAS CON ÁREAS DENSAS.
- IMAGEN NODULAR DE NATURALEZA A DETERMINAR EN LA MAMA DERECHA.
- ÁREA DE ASIMETRÍA DE ASPECTO NODULAR EN LA MAMA DERECHA.
- CALCIFICACIONES CON CARACTERES BENIGNOS EN AMBAS MAMAS.
- BI-RADS 0 (Según la ACR). Requerirá de estudio complementario.
RECOMENDACIONES:
- SE SUGIERE ECOGRAFÍA MAMARIA PARA POSTERIOR RECATEGORIZACIÓN.